Edad: 49 años
Indicación: Control
Historia familiar: No
Tratamiento hormonal: No
Última menstruación: este mes
Número de hijos: 2
MAMOGRAFÍA DIGITAL BILATERAL CRÁNEO-CAUDAL Y MEDIO LATERAL OBLÍCUAS
NO SE OBSERVAN ALTERACIONES CUTÁNEAS NI DEL MAMELÓN.
LAS MAMAS SE PRESENTAN HETEROGÉNEAMENTE DENSAS QUE PODRÍA OCULTAR ALGUNOS NÓDULOS PEQUEÑOS (MAMAS TIPO C).
EN AMBAS MAMAS IMPRESIONAN ALGUNAS IMÁGENES NODULARES OVALADAS, ISODENSAS Y DE MÁRGENES OSCURECIDO, QUE MIDEN ENTRE 3 Y 8 MM DE DIÁMETRO MAYOR, LAS CUALES REQUERIRÁN DE EVALUACIÓN ECOGRÁFICA COMPLEMENTARIA.
NO SE OBSERVAN CALCIFICACIONES SOSPECHOSAS.
SE EVIDENCIAN CALCIFICACIONES PUNTIFORMES AISLADAS EN AMBAS MAMAS.
LAS REGIONES PECTOAXILARES ABARCADAS SE PRESENTAN LIBRES.
EN ESTUDIO ACTUAL NO DELIMITAMOS ÁREA DE ASIMETRÍA EN MAMA DERECHA, DESCRITA EN MAMOGRAFÍA ANTERIOR DE FECHA 27-02-20.
CONCLUSIÓN:
- MAMAS CON ÁREAS DENSAS.
- IMÁGENES NODULARES DE NATURALEZA A DETERMINAR EN AMBAS MAMAS.
- CALCIFICACIONES CON CARACTERES BENIGNOS EN AMBAS MAMAS.
- BI-RADS 0 (Según la ACR). Requerirá de estudio complementario.
RECOMENDACIONES:
- SE SUGIERE ECOGRAFÍA MAMARIA PARA POSTERIOR RECATEGORIZACIÓN.